Edad: 76 años
Indicación: Control
Historia familiar: No
Tratamiento hormonal: No
Última menstruación: hace 27 años
Hijos: 5
MAMOGRAFÍA DIGITALIZADA BILATERAL CRÁNEO-CAUDAL Y MEDIO LATERAL OBLÍCUAS
No se observan alteraciones cutáneas ni del pezón.
Las mamas están compuestas por sectores dispersos de densidad fibroglandular (ACR tipo b).
Se evidencian calcificaciones vasculares en ambas mamas y lineales gruesas en la mama izquierda.
No se visualizan calcificaciones sospechosas de malignidad.
Las regiones pectoaxilares abarcadas se presentan libres.
Sin cambios significativos con respecto a mamografías anteriores.
CONCLUSIÓN:
- Calcificaciones con caracteres benignos en ambas mamas.
- BI-RADS ® 2 (según la ACR).
RECOMENDACIONES:
- Se sugiere control mamográfico anual.